EDAD: 54 años
MOTIVO DEL ESTUDIO: Control
HISTORIA FAMILIAR: No
TERAPIA HORMONAL: No
ÚLTIMA MENSTRUACIÓN: hace 5 años
NÚMERO DE HIJOS: 2
MAMOGRAFÍA DIGITALIZADA BILATERAL CRÁNEO-CAUDAL Y MEDIO LATERAL OBLÍCUAS
No se observan alteraciones cutáneas ni del pezón.
Las mamas están compuestas por sectores dispersos de densidad fibroglandular (ACR tipo b).
En ambas mamas impresionan algunas pequeñas opacidades nodulares ovaladas, isodensas, circunscritas, que miden entre 4 y 6 mm de diámetro mayor, ya visualizados en mamografía anterior (¿ganglios linfáticos intramamarios?).
Se evidencian calcificaciones vasculares incipientes en ambas mamas.
No se observan calcificaciones sospechosas de malignidad.
Imágenes nodulares con caracteres ganglionares en ambas regiones pectoaxilares.
IMPRESIÓN DIAGNÓSTICA Y VALORACIÓN:
- Opacidades nodulares, de aspecto benigno, en ambas mamas.
- Calcificaciones con caracteres benignos en ambas mamas.
- BI-RADS ® 2 (según la ACR).
RECOMENDACIONES:
- Se sugiere correlación con ecografía mamaria y control mamográfico anual.